EDAD: 48 años
MOTIVO: Primer control mamográfico
ANTECEDENTES FAMILIARES: Hermana(s)
TRATAMIENTO HORMONAL: No
NÚMERO DE HIJOS: 2

MAMOGRAFÍA DIGITALIZADA BILATERAL CRÁNEO-CAUDAL Y MEDIO LATERAL OBLÍCUAS
No se observan alteraciones cutáneas ni del pezón.
Las mamas están compuestas por sectores dispersos de densidad fibroglandular, observándose mayor confluencia estromal en ambas regiones retroareolares (ACR tipo b).
Se evidencia una calcificación redondeada aislada en la mama derecha.
No se visualizan calcificaciones sospechosas de malignidad.
Las regiones pectoaxilares abarcadas se presentan libres.
No se cuenta con estudios anteriores para informe comparativo.
CONCLUSIÓN Y VALORACIÓN:
- Calcificación con carácter benigno en la mama derecha.
- BI-RADS ® 2 (según la ACR).
RECOMENDACIONES:
- Se sugiere correlación con ecografía mamaria y control mamográfico anual.